Edad: 69 años
Motivo: Mastectomía derecha – Control
Antecedentes familiares: No
Tratamiento hormonal: Anastrazol
Última menstruación: hace 16 años
Hijos: 1
MAMOGRAFÍA DIGITALIZADA IZQUIERDA CRÁNEO-CAUDAL, MEDIO LATERAL OBLÍCUA Y LATERAL ESTRICTA
No se observan alteraciones cutáneas ni del pezón.
La mama está compuesta por sectores dispersos de densidad fibroglandular (tipo b).
No se observan calcificaciones sospechosas.
Se visualizan calcificaciones puntiformes aisladas.
Imágenes nodulares con caracteres ganglionares en la región pectoaxilar.
Sin cambios significativos con respecto a mamografía anterior.
CONCLUSIÓN:
- Calcificaciones con caracteres benignos.
- Bi-rads 2 (según la ACR).
RECOMENDACIONES:
- Se sugiere control mamográfico anual.